Edad: 75 años
Motivo del estudio: Control
Antecedentes familiares: No
Terapia hormonal: No
FUM: hace 28 años
Número de hijos: 3
MAMOGRAFÍA DIGITALIZADA BILATERAL CRÁNEO-CAUDAL Y MEDIO LATERAL OBLÍCUAS
NO SE OBSERVAN ALTERACIONES CUTÁNEAS NI DEL PEZÓN.
LAS MAMAS ESTÁN COMPUESTAS POR SECTORES DISPERSOS DE DENSIDAD FIBROGLANDULAR, OBSERVÁNDOSE MAYOR CONFLUENCIA ESTROMAL EN AMBOS CUADRANTES SUPEROEXTERNOS (MAMAS TIPO B).
EN LA INCIDENCIA MLO, UNIÓN DE CUADRANTES, PLANO MEDIO DE LA MAMA IZQUIERDA, IMPRESIONA UN ÁREA DE ASIMETRÍA, LA CUAL REQUERIRÁ DE EVALUACIÓN COMPLEMENTARIA.
NO SE OBSERVAN CALCIFICACIONES SOSPECHOSAS.
SE VISUALIZAN CALCIFICACIONES VASCULRES, DUCTALES Y ANULARES EN AMBAS MAMAS.
IMÁGENES NODULARES CON CARACTERES GANGLIONARES EN AMBAS REGIONES PECTOAXILARES.
CONCLUSIÓN:
- ÁREA DE ASIMETRÍA EN MAMA IZQUIERDA.
- CALCIFICACIONES CON CARACTERES BENIGOS EN AMBAS MAMAS.
- BI-RADS 0 (Según la ACR). Requerirá de estudio complementario.
RECOMENDACIONES:
- SE SUGIERE ECOGRAFÍA MAMARIA PARA POSTERIOR RECATEGORIZACIÓN.